Edad: 27 años
Motivo: Nódulo palpable en mama derecha – Primer control mamográfico
Antecedentes familiares: Tía(s)
Terapia hormonal: No
Última menstruación: este mes
Número de hijos: 0
MAMOGRAFÍA DIGITAL BILATERAL CRÁNEO-CAUDAL Y MEDIO LATERAL OBLÍCUAS
NO SE OBSERVAN ALTERACIONES CUTÁNEAS NI DEL MAMELÓN.
LAS MAMAS SE PRESENTAN HETEROGÉNEAMENTE DENSAS QUE PODRÍA OCULTAR ALGUNOS NÓDULOS PEQUEÑOS (MAMAS TIPO C).
EN EL CIE, PLANO MEDIO DE LA MAMA DERECHA, SE VISUALIZA UNA IMAGEN NODULAR OVALADA, HIPERDENSA, CIRCUNSCRITA, DE 23 MM DE DIÁMETRO MAYOR.
NO SE OBSERVAN CALCIFICACIONES SOSPECHOSAS.
LAS REGIONES PECTOAXILARES ABARCADAS SE PRESENTAN LIBRES.
CONCLUSIÓN:
- MAMAS CON ÁREAS DENSAS.
- IMAGEN NODULAR DE NATURALEZA A DETERMINAR EN MAMA DERECHA.
- BI-RADS 0 (Según la ACR). Requerirá de estudio complementario.
RECOMENDACIONES:
- SE SUGIERE ECOGRAFÍA MAMARIA PARA POSTERIOR RECATEGORIZACIÓN.